Edad: 48 años
Motivo del estudio: Control
Historia familiar: Prima(s)
Tratamiento hormonal: No
Última menstruación: hace 1 año
Hijos: 4

MAMOGRAFÍA DIGITALIZADA BILATERAL CRÁNEO-CAUDAL Y MEDIO LATERAL OBLÍCUAS
No se observan alteraciones cutáneas ni del pezón.
Las mamas se presentan heterogéneamente densas que podría ocultar algunos nódulos pequeños (ACR tipo c).
No se visualizan calcificaciones sospechosas de malignidad.
Imágenes nodulares con caracteres ganglionares en ambas regiones pectoaxilares.
Sin cambios significativos con respecto a mamografía anterior.
Ecografía mamaria previa informa mamas ecográficamente normales.
CONCLUSIÓN Y VALORACIÓN:
- Mamas con áreas densas.
- BI-RADS ® 1 (según la ACR).
RECOMENDACIONES:
- Se sugiere control anual.